EDAD: 69 años
MOTIVO DEL ESTUDIO: Control
ANTECEDENTES FAMILIARES: No
TERAPIA HORMONAL: T4
FUM: hace 31 años
HIJOS: 5

MAMOGRAFÍA DIGITALIZADA BILATERAL CRÁNEO-CAUDAL Y MEDIO LATERAL OBLÍCUAS
No se observan alteraciones cutáneas ni del pezón.
Las mamas están compuestas por tejido adiposo casi en su totalidad (ACR tipo a).
No se logra apreciar nódulos, asimetrías ni distorsión de la arquitectura parenquimatosa.
No se visualizan calcificaciones sospechosas de malignidad.
Se evidencian calcificaciones vasculares incipientes en ambas mamas y una calcificación redondeada aislada retroareolar derecha.
Imágenes nodulares con caracteres ganglionares en ambas regiones pectoaxilares.
En la incidencia CC, región interna, plano posterior de la mama derecha, se visualiza una imagen de densidad metálica, a correlacionar con antecedente de acupuntura de la paciente.
No se cuenta con estudios previos para informe comparativo.
CONCLUSIÓN Y VALORACIÓN:
- Calcificaciones con caracteres benignos en ambas mamas.
- BI-RADS ® 2 (según la ACR).
RECOMENDACIONES:
- Se sugiere control mamográfico anual.